Edad: 40 años
Indicación: Primer control mamográfico
Antecedentes familiares: No
Tratamiento hormonal: T4
Última menstruación: este mes
Hijos: 0

MAMOGRAFÍA DIGITALIZADA BILATERAL CRÁNEO-CAUDAL Y MEDIO LATERAL OBLÍCUAS
No se observan alteraciones cutáneas ni del pezón.
Las mamas se presentan heterogéneamente densas que podrían ocultar algunos nódulos pequeños (ACR tipo c).
En el CSE, plano posterior de la mama derecha, se visualiza una imagen nodular ovalada, isodensa, circunscrita, de 5 mm de diámetro mayor, con caracteres de ganglio linfático intramamario.
No se visualizan calcificaciones sospechosas de malignidad.
Imágenes nodulares con caracteres ganglionares en la región pectoaxilar derecha.
No se cuenta con estudios anteriores para informe comparativo.
CONCLUSIÓN Y VALORACIÓN:
- Mamas con áreas densas.
- Imagen nodular con carácter de GLI en la mama derecha.
- BI-RADS ® 1 (según la ACR).
RECOMENDACIONES:
- Se sugiere correlación con ecografía mamaria debido al patrón mamográfico.